Edad: 43 años
Motivo del estudio: Control
Historia familiar: No
Tratamiento hormonal: No
Número de hijos: 4
MAMOGRAFÍA DIGITALIZADA BILATERAL CRÁNEO-CAUDAL Y MEDIO LATERAL OBLÍCUAS
No se observan alteraciones cutáneas ni del pezón.
Las mamas se presentan heterogéneamente densas que podría ocultar algunos nódulos pequeños, observándose mayor confluencia estromal en ambas regiones retroareolares (ACR tipo c).
No se observan calcificaciones sospechosas.
Se evidencian calcificaciones puntiformes aisladas en ambas mamas.
Imágenes nodulares visualizados parcialmente, con caracteres ganglionares, en la región pectoaxilar derecha.
En estudio actual no logramos delimitar opacidades nodulares en ambas mamas, descritas en mamografía anterior.
CONCLUSIÓN:
- Mamas con áreas densas.
- Calcificaciones con caracteres benignos en ambas mamas.
- BI-RADS ® 2 (según la ACR).
RECOMENDACIONES:
- Se sugiere correlación con ecografía mamaria debido al patrón mamográfico.